EDAD: 56 años
MOTIVO: Cirugía conservadora de mama derecha por Cancer
HISTORIA FAMILIAR: No
TERAPIA HORMONAL: No
ÚLTIMA MENSTRUACIÓN: hace 7 años
NÚMERO DE HIJOS: 4
MAMOGRAFÍA DIGITALIZADA BILATERAL CRÁNEO-CAUDAL Y MEDIO LATERAL OBLÍCUAS
Mamas asimétricas, siendo la de menor tamaño la del lado derecho.
Las mamas están compuestas por sectores dispersos de densidad fibroglandular (ACR tipo b).
En la región pectoaxilar y periareolar derecha, se observa retracción y engrosamiento cutáneo, con distorsión de la arquitectura parenquimatosa retroareolar, a correlacionar con antecedente quirúrgico de la paciente.
No se visualizan calcificaciones sospechosas de malignidad.
Se evidencian calcificaciones redondeadas aisladas en la mama izquierda
Imágenes nodulares con caracteres ganglionares en la región pectoaxilar izquierda.
Sin cambios significativos con respecto a mamografía anterior.
CONCLUSIÓN:
- Área de distorsión parenquimatosa en mama derecha, en probable relación a cambios postquirúrgicos.
- Calcificaciones con caracteres benignos en mama izquierda.
Ecografía mamaria previa informa ADP en mama derecha y quiste de aspecto simple en mama izquierda.
- BI-RADS ® 2 (según la ACR).
RECOMENDACIONES:
- Se sugiere control anual.